Edad: 49 años
Motivo: Control
Historia familiar: No
Terapia hormonal: No
Última menstruación: hace 31 años
Número de hijos: 0
MAMOGRAFÍA DIGITALIZADA BILATERAL CRÁNEO-CAUDAL Y MEDIO LATERAL OBLÍCUAS
LAS MAMAS SE PRESENTAN HETEROGÉNEAMENTE DENSAS QUE PODRÍA OCULTAR ALGUNOS NÓDULOS PEQUEÑOS (MAMAS TIPO C).
EN AMBAS MAMAS IMPRESIONAN ALGUNAS OPACIDADES NODULARES OVALADAS, ISODENSAS Y DE MÁRGENES OSCURECIDOS, QUE MIDEN ENTRE 3 Y 8 MM DE DIÁMETRO MAYOR.
NO SE OBSERVAN CALCIFICACIONES SOSPECHOSAS.
IMÁGENES NODULARES CON CARACTERES GANGLIONARES EN AMBAS REGIONES PECTOAXILARES.
CONCLUSIÓN:
- MAMAS CON ÁREAS DENSAS.
- OPACIDADES NODULARES DE NATURALEZA A DETERMINAR EN AMBAS MAMAS.
- BI-RADS 0 (Según la ACR). Requerirá de estudio complementario.
RECOMENDACIONES:
- SE SUGIERE ECOGRAFÍA MAMARIA PARA POSTERIOR RECATEGORIZACIÓN.